Edad: 51 años
Motivo: Control
Antecedentes familiares: No
Tratamiento hormonal: No
FUM: este mes
Número de hijos: 4

MAMOGRAFÍA DIGITAL BILATERAL CRÁNEO-CAUDAL Y MEDIO LATERAL OBLÍCUAS
NO SE OBSERVAN ALTERACIONES CUTÁNEAS NI DEL MAMELÓN.
LAS MAMAS ESTÁN COMPUESTAS POR TEJIDO ADIPOSO CASI EN SU TOTALIDAD (MAMAS TIPO A).
NO SE OBSERVAN CALCIFICACIONES SOSPECHOSAS.
SE EVIDENCIAN CALCIFICACIONES VASCULARES INCIPIENTES Y PUNTIFORMES AISLADAS EN AMBAS MAMAS.
IMAGEN NODULAR CON CARÁCTER GANGLIONAR, EN LA REGIÓN PECTOAXILAR IZQUIERDA.
CONCLUSIÓN:
- CALCIFICACIONES CON CARACTERES BENIGNOS EN AMBAS MAMAS.
- BI-RADS 2 (Según la ACR).
RECOMENDACIONES:
- SE SUGIERE CONTROL MAMOGRÁFICO ANUAL.